Edad: 47 años
Motivo del estudio: Cirugía de mama izquierda por nódulo
Historia familiar: No
Terapia hormonal: No
Última menstruación: el mes pasado
Número de hijos: 2

MAMOGRAFÍA DIGITALIZADA BILATERAL CRÁNEO-CAUDAL Y MEDIO LATERAL OBLÍCUAS
No se observan alteraciones cutáneas ni del pezón.
Las mamas se presentan heterogéneamente densas que podría ocultar algunos nódulos pequeños (mamas tipo c).
No se observan calcificaciones sospechosas.
Imágenes nodulares con caracteres ganglionares en ambas regiones pectoaxilares.
En estudio actual ya no delimitamos imagen nodular en mama izquierda, visualizada en mamografía anterior (paciente refiere nodulectomía en 08-22).
CONCLUSIÓN:
- Mamas con áreas densas.
- Bi-rads 1 (según la ACR).
RECOMENDACIONES:
- Se sugiere correlación con ecografía mamaria debido al patrón mamográfico y control mamográfico anual.